EDAD: 61 años
MOTIVO DEL ESTUDIO: Control
ANTECEDENTES FAMILIARES: No
TRATAMIENTO HORMONAL: No
FUM: hace 9 años
HIJOS: 3
MAMOGRAFÍA DIGITALIZADA BILATERAL CRÁNEO-CAUDAL Y MEDIO LATERAL OBLÍCUAS
Paciente con antecedente de reducción mamaria y cirugía de mama axilar bilateral.
Las mamas están compuestas por sectores dispersos de densidad fibroglandular (mamas tipo b).
En la incidencia CC, región retroareolar de la mama derecha, se visualiza un área de asimetría, de aspecto nodular, de 5 mm de diámetro, no delimitada en mamografías anteriores.
Se evidencian calcificaciones cutáneas difusas en ambas mamas.
Imágenes nodulares con caracteres ganglionares en ambas regiones pectoaxilares.
CONCLUSIÓN:
- Área de asimetría de aspecto nodular en la mama derecha.
- Calcificaciones con caracteres benignos en ambas mamas.
- Bi-rads 0 (según la ACR). Requerirá de estudio complementario.
RECOMENDACIONES:
- Se sugiere ecografía mamaria para posterior recategorización.